Edad: 90 años o más
Motivo: Cirugía de mama derecha por Cancer hace 1 año
Historia familiar: Hermana(s)
Terapia hormonal: T4
FUM: hace 49 años
Hijos: 1

MAMOGRAFÍA DIGITALIZADA IZQUIERDA CRÁNEO-CAUDAL, MEDIO LATERAL OBLÍCUA Y LATERAL ESTRICTA
No se observan alteraciones cutáneas ni del pezón.
La mama está compuesta por sectores dispersos de densidad fibroglandular (ACR tipo b).
Se evidencian calcificaciones vasculares incipientes y una calcificación grosera.
No se visualizan calcificaciones sospechosas de malignidad.
La región pectoaxilar abarcada se presenta libre.
CONCLUSIÓN Y VALORACIÓN:
- Calcificaciones con caracteres benignos.
- BI-RADS ® 2 (según la ACR).
RECOMENDACIONES:
- Se sugiere controles según criterio del médico tratante.